EDAD: 46 años
MOTIVO: Control
HISTORIA FAMILIAR: No
TERAPIA HORMONAL: No
ÚLTIMA MENSTRUACIÓN: este mes
NÚMERO DE HIJOS: 3
MAMOGRAFÍA DIGITALIZADA BILATERAL CRÁNEO-CAUDAL Y MEDIO LATERAL OBLÍCUAS
No se observan alteraciones cutáneas ni del pezón.
Las mamas están compuestas por sectores dispersos de densidad fibroglandular (ACR tipo b).
En el CSE, plano medio de la mama derecha, se observa una pequeña opacidad nodular redondeada, isodensa, circunscrita, de 5 mm de diámetro.
No se visualizan calcificaciones sospechosas de malignidad.
Imagen nodular con carácter ganglionar, en la región pectoaxilar derecha.
No se cuenta con estudios previos para informe comparativo.
IMPRESIÓN DIAGNÓSTICA Y VALORACIÓN:
- Pequeña opacidad nodular, de naturaleza a determinar, en mama derecha.
- BI-RADS ® 0 (según la ACR). Requerirá de estudio complementario.
RECOMENDACIONES:
- Se sugiere correlación con ecografía mamaria para posterior recategorización.